EDAD: 67 años
INDICACIÓN: Control
ANTECEDENTES FAMILIARES: No
TRATAMIENTO HORMONAL: No
ÚLTIMA MENSTRUACIÓN: hace 17 años
HIJOS: 2
MAMOGRAFÍA DIGITAL BILATERAL CRÁNEO-CAUDAL Y MEDIO LATERAL OBLÍCUAS
NO SE OBSERVAN ALTERACIONES CUTÁNEAS NI DEL MAMELÓN.
LAS MAMAS ESTÁN COMPUESTAS POR SECTORES DISPERSOS DE DENSIDAD FIBROGLANDULAR (MAMAS TIPO B).
NO SE OBSERVAN CALCIFICACIONES SOSPECHOSAS.
IMÁGENES NODULARES CON CARACTERES GANGLIONARES DE ASPECTO HABITUAL, EN LA REGIÓN PECTOAXILAR IZQUIERDA.
CONCLUSIÓN:
- MAMOGRAFÍA DENTRO DE LOS PARÁMETROS NORMALES PARA LA EDAD DE LA PACIENTE.
- BI-RADS 1 (Según la ACR).
RECOMENDACIONES:
- SE SUGIERE CORRELACIÓN CON ECOGRAFÍA MAMARIA Y CONTROL ANUAL.